Edad: 36 años
Indicación: Control
Antecedentes familiares: No
Terapia hormonal: No
Última menstruación: el mes pasado
Número de hijos: 3

MAMOGRAFÍA DIGITALIZADA BILATERAL CRÁNEO-CAUDAL Y MEDIO LATERAL OBLÍCUAS
Las mamas se presentan heterogéneamente densas que podría ocultar algunos nódulos pequeños (ACR tipo c).
No se visualizan calcificaciones sospechosas de malignidad.
Impresiona retracción cutánea en ambas regiones pectoaxilares, a correlacionar con antecedente quirúrgico (paciente con antecedente de mama axilar bilateral), con imágenes nodulares con caracteres ganglionares, bilaterales.
IMPRESIÓN DIAGNÓSTICA Y VALORACIÓN:
- Mamas con áreas densas.
Ecografía mamaria con la que contamos informa quistes simples bilaterales.
- En confrontación mamográfica y ecográfica, corresponde a BI-RADS ® 2 (según la ACR).
RECOMENDACIONES:
- Se sugiere controles según criterio del médico tratante.